Edad: 56 años
Indicación: Mastalgia izquierda - Control
Historia familiar: No
Terapia hormonal: No
Última menstruación: hace 14 años
Número de hijos: 5
MAMOGRAFÍA DIGITALIZADA BILATERAL CRÁNEO-CAUDAL Y MEDIO LATERAL OBLÍCUAS
No se observan alteraciones cutáneas ni del pezón.
Las mamas están compuestas por tejido adiposo casi en su totalidad (ACR tipo a).
No se logra apreciar nódulos, asimetrías ni distorsión de la arquitectura parenquimatosa.
No se visualizan calcificaciones sospechosas de malignidad.
Se evidencia una calcificación anular aislada en la región retroareolar izquierda.
Imágenes nodulares con caracteres ganglionares en ambas regiones pectoaxilares, el del lado izquierdo parcialmente visualizado.
No se cuenta con estudios previos para informe comparativo.
CONCLUSIÓN Y VALORACIÓN:
- Calcificación con carácter benigno en la mama izquierda.
- BI-RADS ® 2 (según la ACR).
RECOMENDACIONES:
- Se sugiere control anual.